Edad: 53 años
Motivo: Control
Historia familiar: No
Terapia hormonal: No
Última menstruación: hace 7 años
Hijos: 2

MAMOGRAFÍA DIGITAL BILATERAL CRÁNEO-CAUDAL Y MEDIO LATERAL OBLÍCUAS
NO SE OBSERVAN ALTERACIONES CUTÁNEAS NI DEL MAMELÓN.-
LAS MAMAS ESTÁN COMPUESTAS POR TEJIDO ADIPOSO CASI EN SU TOTALIDAD (TIPO A).
NO SE OBSERVAN CALCIFICACIONES SOSPECHOSAS.
SE EVIDENCIAN CALCIFICACIONES PUNTIFORMES AISLADAS EN AMBAS MAMAS.-
IMÁGENES NODULARES VISUALIZADOS PARCIALMENTE, CON CARACTERES GANGLIONARES, EN LA REGIÓN PECTOAXILAR DERECHA.-
CONCLUSIÓN:
- CALCIFICACIONES CON CARACTERES BENIGNOS EN AMBAS MAMAS.-
- BI-RADS 2 (Según la ACR).-
RECOMENDACIONES:
- SE SUGIERE CONTROL ANUAL.